Edad: 61 años
Motivo: Cirugía conservadora de mama izquierda por Cancer
Historia familiar: Madre
Terapia hormonal: No
Última menstruación: hace 5 años
Hijos: 3
MAMOGRAFÍA DIGITALIZADA BILATERAL CRÁNEO-CAUDAL Y MEDIO LATERAL OBLÍCUAS
Las mamas están compuestas por tejido adiposo casi en su totalidad (ACR tipo a).
En la unión de cuadrantes superiores, plano posterior de la mama izquierda, se visualiza retracción y engrosamiento cutáneo, con distorsión de la arquitectura parenquimatosa a ese nivel, a correlacionar con antecedente quirúrgico.
No se observan calcificaciones sospechosas.
Se evidencian calcificaciones aisladas, con caracteres de benignidad, en ambas mamas.
Las regiones pectoaxilares abarcadas se presentan libres.
Sin cambios significativos con respecto a mamografía anterior.
CONCLUSIÓN:
- Área de distorsión parenquimatosa en mama izquierda, en probable relación a cambios posquirúrgicos.
- Calcificaciones con caracteres benignos en ambas mamas.
- BI-RADS ® 2 (según la ACR).
RECOMENDACIONES:
- Se sugiere control anual.